Edad: 53 años
Motivo: Control
Antecedentes familiares: No
Terapia hormonal: No
Última menstruación: hace 1 año
Número de hijos: 3

MAMOGRAFÍA DIGITALIZADA BILATERAL CRÁNEO-CAUDAL Y MEDIO LATERAL OBLÍCUAS
No se observan alteraciones cutáneas ni del pezón.
Las mamas están compuestas por sectores dispersos de densidad fibroglandular (ACR tipo b).
En la incidencia MLO, región superior, plano medio de la mama izquierda, impresiona una pequeña área de asimetría, no descrita en mamografías anteriores, y la cual requerirá de evaluación ecográfica complementaria.
Se evidencian calcificaciones vasculares incipientes y puntiformes aisladas en ambas mamas.
No se visualizan calcificaciones sospechosas de malignidad.
Imágenes nodulares con caracteres ganglionares, en ambas regiones pectoaxilares.
Región pectoaxilar derecha ligeramente prominente, a expensas de tejido adiposo.
CONCLUSIÓN Y VALORACIÓN:
- Área de asimetría en mama izquierda.
- Calcificaciones con caracteres benignos en ambas mamas.
- BI-RADS ® 0 (según la ACR).
RECOMENDACIONES:
- Se sugiere correlación con ecografía mamaria para posterior recategorización.